Edad: 49 años
Indicación: Control
Historia familiar: No
Terapia hormonal: No
Última menstruación: el mes pasado
Hijos: 2

MAMOGRAFÍA DIGITALIZADA BILATERAL CRÁNEO-CAUDAL Y MEDIO LATERAL OBLÍCUAS
NO SE OBSERVAN ALTERACIONES CUTÁNEAS NI DEL PEZÓN.
LAS MAMAS ESTÁN COMPUESTAS POR TEJIDO ADIPOSO CASI EN SU TOTALIDAD (MAMAS TIPO A).
NO SE OBSERVAN CALCIFICACIONES SOSPECHOSAS.
SE EVIDENCIA UNA CALCIFICACIÓN REDONDEADA AISLADA EN LA MAMA DERECHA.
IMÁGENES NODULARES VISUALIZADOS PARCIALMENTE, CON CARACTERES GANGLIONARES EN AMBAS REGIONES PECTOAXILARES.
CONCLUSIÓN:
- CALCIFICACIÓN CON CARÁCTER BENIGNO EN LA MAMA DERECHA.
- BI-RADS 2 (Según la ACR).
RECOMENDACIONES:
- SE SUGIERE CONTROL MAMOGRÁFICO ANUAL.